Edad: 74 años
Indicación: Primer control mamográfico
Historia familiar: Hermana(s)
Terapia hormonal: No
Última menstruación: hace 26 años
Hijos: 3
MAMOGRAFÍA DIGITALIZADA BILATERAL CRÁNEO-CAUDAL Y MEDIO LATERAL OBLÍCUAS
No se observan alteraciones cutáneas ni del pezón.
Las mamas están compuestas por tejido adiposo casi en su totalidad (ACR tipo a).
No se visualizan calcificaciones sospechosas de malignidad.
Se evidencian calcificaciones vasculares incipientes en ambas mamas.
Imágenes nodulares con caracteres ganglionares en ambas regiones pectoaxilares, el del lado izquierdo parcialmente visualizado.
No se cuenta con estudios previos para informe comparativo.
CONCLUSIÓN:
- Calcificaciones con caracteres benignos en ambas mamas.
- BI-RADS ® 2 (según la ACR).
RECOMENDACIONES:
- Se sugiere correlación con ecografía mamaria y control mamográfico anual.